Edad: 59 años
Motivo del estudio: Control
Historia familiar: No
Terapia hormonal: No
Última menstruación: hace 11 años
Hijos: 2
MAMOGRAFÍA DIGITALIZADA BILATERAL CRÁNEO-CAUDAL Y MEDIO LATERAL OBLÍCUAS
No se observan alteraciones cutáneas ni del pezón.
Las mamas están compuestas por sectores dispersos de densidad fibroglandular (ACR tipo b).
No se visualizan calcificaciones sospechosas.
Se evidencian calcificaciones redondeadas aisladas en ambas mamas.
Imagen nodular visualizado parcialmente, con carácter ganglionar, en la región pectoaxilar derecha.
CONCLUSIÓN:
- Calcificaciones con caracteres benignos en ambas mamas.
- BI-RADS ® 2 (según la ACR).
RECOMENDACIONES:
- Se sugiere control mamográfico anual.